Edad: 58 años
Motivo del estudio: Control
Antecedentes familiares: Tía(s)
Tratamiento hormonal: No
FUM: hace 12 años
Hijos: 2

MAMOGRAFÍA DIGITAL BILATERAL CRÁNEO-CAUDAL Y MEDIO LATERAL OBLÍCUAS
NO SE OBSERVAN ALTERACIONES CUTÁNEAS NI DEL MAMELÓN.
LAS MAMAS ESTÁN COMPUESTAS POR SECTORES DISPERSOS DE DENSIDAD FIBROGLANDULAR (MAMAS TIPO B).
NO SE OBSERVAN CALCIFICACIONES SOSPECHOSAS.
SE VISUALIZAN CALCIFICACIONES PUNTIFORMES AISLADAS EN AMBAS MAMAS.
IMÁGENES NODULARES CON CARACTERES GANGLIONARES EN LA REGIÓN PECTOAXILAR DERECHA.
EN ESTUDIO ACTUAL SE EVIDENCIA UNA DISMINUCIÓN DE LA DENSIDAD MAMARIA EN COMPARACIÓN CON MAMOGRAFÍAS ANTERIORES REALIZADAS EN EL 2019 Y 2021.
CONCLUSIÓN:
- CALCIFICACIONES CON CARACTERES BENIGNOS EN AMBAS MAMAS.
- BI-RADS 2 (Según la ACR).
RECOMENDACIONES:
- SE SUGIERE CORRELACIÓN CON ECOGRAFÍA MAMARIA Y CONTROL MAMOGRÁFICO ANUAL.